Edad: 72 años
Motivo: Control
Historia familiar: No
Terapia hormonal: No
FUM: hace 27 años
Hijos: 9
MAMOGRAFÍA DIGITALIZADA BILATERAL CRÁNEO-CAUDAL Y MEDIO LATERAL OBLÍCUAS
No se observan alteraciones cutáneas ni del pezón.
Las mamas están compuestas por tejido adiposo casi en su totalidad (ACR tipo a).
Se evidencian calcificaciones vasculares en ambas mamas.
No se visualizan calcificaciones sospechosas de malignidad.
Imágenes nodulares visualizados parcialmente, con caracteres ganglionares, en la región pectoaxilar derecha.
No se cuenta con estudios previos para informe comparativo.
CONCLUSIÓN:
- Calcificaciones con caracteres benignos en ambas mamas.
- BI-RADS ® 2 (según la ACR).
RECOMENDACIONES:
- Se sugiere control mamográfico anual.